EDAD: 51 años
MOTIVO: Control
HISTORIA FAMILIAR: Prima(s)
TRATAMIENTO HORMONAL: Antic
FUM: el mes pasado
HIJOS: 0
MAMOGRAFÍA DIGITALIZADA BILATERAL CRÁNEO-CAUDAL Y MEDIO LATERAL OBLÍCUAS
No se observan alteraciones cutáneas ni del pezón.
Las mamas son muy densas, lo que disminuye la sensibilidad mamográfica (ACR tipo d).
No se visualizan calcificaciones sospechosas de malignidad.
Se evidencian calcificaciones puntiformes aisladas en ambas mamas.
Imágenes nodulares con caracteres ganglionares, en ambas regiones pectoaxilares.
Sin cambios significativos con respecto a mamografía anterior.
CONCLUSIÓN Y VALORACIÓN:
- Mamas densas.
- Calcificaciones con caracteres benignos en ambas mamas.
- BI-RADS ® 2 (según la ACR).
RECOMENDACIONES:
- Se sugiere correlación con ecografía mamaria debido al patrón mamográfico.